Edad: 57 años
Motivo del estudio: Control
Antecedentes familiares: No
Terapia hormonal: No
FUM: hace 6 años
Número de hijos: 4

MAMOGRAFÍA DIGITALIZADA BILATERAL CRÁNEO-CAUDAL Y MEDIO LATERAL OBLÍCUAS
No se observan alteraciones cutáneas ni del pezón.
Las mamas están compuestas por sectores dispersos de densidad fibroglandular (mamas tipo b).
En el CSE, plano posterior de la mama izquierda, se visualiza una pequeña imagen nodular ovalada, isodensa, circunscrita, de 5 mm de diámetro mayor, con caracteres de ganglio linfático intramamario.
No se observan calcificaciones sospechosas.
Se evidencian calcificaciones puntiformes aisladas en ambas mamas.
Imágenes nodulares con caracteres ganglionares en ambas regiones pectoaxilares.
En estudio actual no delimitamos área de asimetría focal en mama derecha, descrito en mamografía anterior.
CONCLUSIÓN:
- Imagen nodular con carácter de GLI en la mama izquierda.
- Calcificaciones con caracteres benignos en ambas mamas.
- Bi-rads 2 (según la ACR).
RECOMENDACIONES:
- Se sugiere correlación con ecografía mamaria y control mamográfico anual.